Edad: 50 años
Motivo: Primer control mamográfico
Antecedentes familiares: No
Tratamiento hormonal: ACI
FUM: este mes
Número de hijos: 4

MAMOGRAFÍA DIGITALIZADA BILATERAL CRÁNEO-CAUDAL Y MEDIO LATERAL OBLÍCUAS
NO SE OBSERVAN ALTERACIONES CUTÁNEAS NI DEL PEZÓN.
LAS MAMAS ESTÁN COMPUESTAS POR SECTORES DISPERSOS DE DENSIDAD FIBROGLANDULAR (MAMAS TIPO B).
NO SE OBSERVAN CALCIFICACIONES SOSPECHOSAS.
IMAGEN NODULAR CON CARÁCTER GANGLIONAR, EN LA REGIÓN PECTOAXILAR DERECHA.
CONCLUSIÓN:
- MAMOGRAFÍA DENTRO DE LOS PARÁMETROS NORMALES PARA LA EDAD DE LA PACIENTE.
- BI-RADS 1 (Según la ACR).
RECOMENDACIONES:
- SE SUGIERE CONTROL MAMOGRÁFICO ANUAL.